Edad: 45 años
Motivo: Primer control mamográfico
Historia familiar: No
Tratamiento hormonal: Antic
FUM: este mes
Número de hijos: 2

MAMOGRAFÍA DIGITALIZADA BILATERAL CRÁNEO-CAUDAL Y MEDIO LATERAL OBLÍCUAS
No se observan alteraciones cutáneas ni del pezón.
Las mamas están compuestas por sectores dispersos de densidad fibroglandular (ACR tipo b).
En la incidencia MLO, región superior, plano medio de la mama izquierda, impresiona un área de asimetría, la cual podría corresponder a una superposición estromal, y requerirá de evaluación complementaria.
No se visualizan calcificaciones sospechosas de malignidad.
Imágenes nodulares con caracteres ganglionares en ambas regiones pectoaxilares.
No se cuenta con estudios anteriores para informe comparativo.
CONCLUSIÓN Y VALORACIÓN:
- Área de asimetría en mama izquierda.
- BI-RADS ® 0 (según la ACR).
RECOMENDACIONES:
- Se sugiere correlación con ecografía mamaria para posterior recategorización.